Edad: 34 años
Motivo: Primer control mamográfico
Historia familiar: No
Terapia hormonal: ACO
Última menstruación: este mes
Hijos: 2
MAMOGRAFÍA DIGITALIZADA BILATERAL CRÁNEO-CAUDAL Y MEDIO LATERAL OBLÍCUAS
NO SE OBSERVAN ALTERACIONES CUTÁNEAS NI DEL PEZÓN.
LAS MAMAS SE PRESENTAN HETEROGÉNEAMENTE DENSAS QUE PODRÍA OCULTAR ALGUNOS NÓDULOS PEQUEÑOS (MAMAS TIPO C).
EN AMBAS MAMAS IMPRESIONAN VARIAS PEQUÑAS OPACIDADES NODULARES OVALADAS, ISODENSAS Y DE MÁRGENES OSCURECIDOS, QUE MIDEN ENTRE 3 Y 6 MM DE DIÁMETRO MAYOR.
NO SE OBSERVAN CALCIFICACIONES SOSPECHOSAS.
IMÁGENES NODULARES CON CARACTERES GANGLIONARES EN AMBAS REGIONES PECTOAXILARES.
CONCLUSIÓN:
- MAMAS CON ÁREAS DENSAS.
- OPACIDADES NODULARES DE NATURALEZA A DETERMINAR EN AMBAS MAMAS.
- BI-RADS 0 (Según la ACR). Requerirá de estudio complementario.
RECOMENDACIONES:
- SE SUGIERE ECOGRAFÍA MAMARIA PARA POSTERIOR RECATEGORIZACIÓN Y CONTROLES SEGÚN CRITERIO DEL MÉDICO TRATANTE.